EDAD: 60 años
MOTIVO: Control
HISTORIA FAMILIAR: Tía(s)
TRATAMIENTO HORMONAL: T4
FUM: hace 15 años
NÚMERO DE HIJOS: 2

MAMOGRAFÍA DIGITAL BILATERAL CRÁNEO-CAUDAL Y MEDIO LATERAL OBLÍCUAS
NO SE OBSERVAN ALTERACIONES CUTÁNEAS NI DEL MAMELÓN.
LAS MAMAS ESTÁN COMPUESTAS POR TEJIDO ADIPOSO CASI EN SU TOTALIDAD (TIPO A).
NO SE OBSERVAN CALCIFICACIONES SOSPECHOSAS.
SE EVIDENCIAN CALCIFICACIONES VASCULARES INCIPIENTES Y PUNTIFORMES AISLADAS EN AMBAS MAMAS. Y UNA CALCIFICACIÓN DISTRÓFICA EN LA MAMA IZQUIERDA, EN PROBABLE RELACIÓN A CIRUGÍA ANTERIOR.
IMÁGENES NODULARES CON CARACTERES GANGLIONARES EN LA REGIÓN PECTOAXILAR IZQUIERDA.
SIN CAMBIOS SIGNIFICATIVOS CON RESPECTO A MAMOGRAFÍAS ANTERIORES REALIZADAS EN EL 2018, 2019, 2020 Y 2021 EN ESTE MISMO SERVICIO.
CONCLUSIÓN:
- CALCIFICACIONES CON CARACTERES BENIGNOS EN AMBAS MAMAS.
- BI-RADS 2 (Según la ACR).
RECOMENDACIONES:
- SE SUGIERE CONTROL MAMOGRÁFICO ANUAL.